Edad: 58 años
Indicación: Control
Antecedentes familiares: No
Terapia hormonal: No
FUM: hace 4 años
Número de hijos: 4
MAMOGRAFÍA DIGITALIZADA BILATERAL CRÁNEO-CAUDAL Y MEDIO LATERAL OBLÍCUAS
No se observan alteraciones cutáneas ni del pezón.
Las mamas están compuestas por sectores dispersos de densidad fibroglandular (ACR tipo b).
En la región retroareolar de la mama derecha, impresiona una opacidad nodular ovalada, isodensa y de márgenes oscurecidos, de 5 mm de diámetro mayor, no delimitada en mamografía anterior.
Se evidencia una calcificación redondeada aislada en la mama derecha.
No se visualizan calcificaciones sospechosas de malignidad.
Imágenes nodulares con caracteres ganglionares en ambas regiones pectoaxilares, el del lado derecho visualizado parcialmente.
CONCLUSIÓN Y VALORACIÓN:
- Opacidad nodular retroareolar derecha de naturaleza a determinar.
- Calcificación con carácter benigno en la mama derecha.
- BI-RADS ® 0 (según la ACR). Requerirá de estudio complementario.
RECOMENDACIONES:
- Se sugiere correlación con ecografía mamaria para posterior recategorización.